Edad: 38 años
Motivo del estudio: Control
Antecedentes familiares: No
Tratamiento hormonal: Si
Última menstruación: este mes
Hijos: 2
MAMOGRAFÍA DIGITAL BILATERAL CRÁNEO-CAUDAL Y MEDIO LATERAL OBLÍCUAS
NO SE OBSERVAN ALTERACIONES CUTÁNEAS NI DEL MAMELÓN.
LAS MAMAS SE PRESENTAN HETEROGÉNEAMENTE DENSAS QUE PODRÍAN OCULTAR ALGUNOS NÓDULOS PEQUEÑOS (MAMAS TIPO C).
NO SE OBSERVAN CALCIFICACIONES SOSPECHOSAS.
SE VISUALIZAN CALCIFICACIONES PUNTIFORMES AISLADAS EN AMBAS MAMAS.
EN LA REGIÓN PECTOAXILAR IZQUIERDA SE OBSERVA ESTROMA MAMARIO, COMPATIBLE CON MAMA SUPERNUMERARIA TIPO IV (CLASIFICACIÓN DE KAJAVA).
IMÁGENES NODULARES CON CARACTERES GANGLIONARES EN AMBAS REGIONES PECTOAXILARES.
CONCLUSIÓN:
- MAMAS CON ÁREAS DENSAS.
- CALCIFICACIONES CON CARACTERES BENIGNOS EN AMBAS MAMAS.
- IMAGEN COMPATIBLE CON MAMA AXILAR IZQUIERDA.
- BI-RADS 2 (Según la ACR).
RECOMENDACIONES:
- SE SUGIERE CORRELACIÓN CON ECOGRAFÍA MAMARIA DEBIDO AL PATRÓN MAMOGRÁFICO.